Edad: 64 años
Motivo del estudio: Nódulo mamario derecho por ecografía
Antecedentes familiares: No
Tratamiento hormonal: No
FUM: hace 12 años
Hijos: 3

MAMOGRAFÍA DIGITALIZADA BILATERAL CRÁNEO-CAUDAL Y MEDIO LATERAL OBLÍCUAS
No se observan alteraciones cutáneas ni del pezón.
Las mamas se presentan heterogéneamente densas que podría ocultar algunos nódulos pequeños (ACR tipo c).
En ambas mamas impresionan algunas pequeñas opacidades nodulares ovaladas, isodensas y de márgenes oscurecidos, que miden entre 3 y 6 mm de diámetro mayor, no descritas en mamografías anteriores.
Se evidencian calcificaciones vasculares incipientes y puntiformes aisladas en ambas mamas.
No se visualizan calcificaciones sospechosas de malignidad.
Imágenes nodulares con caracteres ganglionares, en ambas regiones pectoaxilares.
CONCLUSIÓN Y VALORACIÓN:
- Mamas con áreas densas.
- Opacidades nodulares bilaterales, las cuales, según última ecografía mamaria con la que contamos, solo una de ellas, ubicada en la mama derecha, correspondería a nódulo de aspecto homogéneo, las demás no presentan traducción ecográfica.
- Calcificaciones con caracteres benignos en ambas mamas.
- En confrontación mamográfica y ecográfica, corresponde a BI-RADS ® 2 (según la ACR).
RECOMENDACIONES:
- Se sugiere correlación con ecografía mamaria actualizada y control mamográfico anual.